Edad: 69 años
Indicación: Control
Antecedentes familiares: No
Terapia hormonal: No
FUM: hace 16 años
Número de hijos: 1

MAMOGRAFÍA DIGITALIZADA BILATERAL CRÁNEO-CAUDAL Y MEDIO LATERAL OBLÍCUAS
No se observan alteraciones cutáneas ni del pezón.
Las mamas están compuestas por sectores dispersos de densidad fibroglandular (ACR tipo b).
En el CSE, plano posterior de ambas mamas, se visualizan dos pequeñas imágenes nodulares redondeadas, isodensas, circunscritas, las del lado derecho mide 3 mm y la del izquierdo 4 mm de diámetro, con caracteres de ganglios linfáticos intramamarios.
No se observan calcificaciones sospechosas.
Se evidencian calcificaciones vasculares en ambas mamas.
Imágenes nodulares con caracteres ganglionares, en ambas regiones pectoaxilares.
CONCLUSIÓN:
- Imágenes nodulares con caracteres de GLI en ambas mamas.
- Calcificaciones con caracteres benignos en ambas mamas.
- BI-RADS ® 2 (según la ACR).
RECOMENDACIONES:
- Se sugiere control anual.